Edad: 44 años
Motivo: Control
Historia familiar: No
Tratamiento hormonal: No
FUM: hace más de 1 año
Hijos: 1

MAMOGRAFÍA DIGITALIZADA BILATERAL CRÁNEO-CAUDAL Y MEDIO LATERAL OBLÍCUAS
No se observan alteraciones cutáneas ni del pezón.
Las mamas están compuestas por tejido adiposo casi en su totalidad (ACR tipo a).
En ambas mamas se visualizan algunas pequeñas imágenes nodulares, al menos dos del lado derecho y una del lado izquierdo, redondeadas, isodensas, circunscritas, que miden en promedio 4 mm de diámetro, con caracteres de ganglios linfáticos intramamarios.
No se visualizan calcificaciones sospechosas de malignidad.
Imágenes nodulares con caracteres ganglionares, en ambas regiones pectoaxilares.
No se cuenta con estudios previos para informe comparativo.
CONCLUSIÓN Y VALORACIÓN:
- Imágenes nodulares con caracteres de GLI en ambas mamas.
- BI-RADS ® 2 (según la ACR).
RECOMENDACIONES:
- Se sugiere control anual.